Edad: 55 años
Motivo: Cirugía de mama derecha por nódulos
Historia familiar: No
Terapia hormonal: No
FUM: hace 8 años
Número de hijos: 4

MAMOGRAFÍA DIGITALIZADA BILATERAL CRÁNEO-CAUDAL Y MEDIO LATERAL OBLÍCUAS
No se observan alteraciones cutáneas ni del pezón.
Las mamas están compuestas por sectores dispersos de densidad fibroglandular (ACR tipo b).
Se evidencian calcificaciones vasculares incipientes y puntiformes aisladas en ambas mamas.
No se visualizan calcificaciones sospechosas de malignidad.
Las regiones pectoaxilares abarcadas se presentan libres.
Sin cambios significativos con respecto a mamografía anterior.
Última ecografía mamaria con la que contamos informa mamas ecográficamente normales.
CONCLUSIÓN:
- Calcificaciones con caracteres benignos en ambas mamas.
- BI-RADS ® 2 (según la ACR).
RECOMENDACIONES:
- Se sugiere control anual.